Edad: 56 años
Indicación: Control
Antecedentes familiares: No
Tratamiento hormonal: No
FUM: hace 6 años
Hijos: 2

MAMOGRAFÍA DIGITALIZADA BILATERAL CRÁNEO-CAUDAL Y MEDIO LATERAL OBLÍCUAS
No se observan alteraciones cutáneas ni del pezón.
Las mamas se presentan heterogéneamente densas que podría ocultar algunos nódulos pequeños (ACR tipo c).
En el CSE, plano posterior de la mama derecha, se observan dos pequeñas imágenes nodulares redondeadas, isodensas, circunscritas, de 4 y 5 mm de diámetro, con caracteres de ganglios linfáticos intramamarios.
Se evidencian calcificaciones vasculares incipientes en ambas mamas.
No se visualizan calcificaciones sospechosas de malignidad.
Imágenes nodulares con caracteres ganglionares, en ambas regiones pectoaxilares.
Ecografía mamaria realizada en la fecha de hoy informa mamas ecográficamente normales.
CONCLUSIÓN Y VALORACIÓN:
- Mamas con áreas densas.
- Imágenes nodulares con caracteres de GLI en la mama derecha.
- Calcificaciones con caracteres benignos en ambas mamas.
- BI-RADS ® 2 (según la ACR).
RECOMENDACIONES:
- Se sugiere control anual.